EDAD: 46 años
MOTIVO DEL ESTUDIO: Nódulo palpable en mama derecha
ANTECEDENTES FAMILIARES: Tía(s)
TRATAMIENTO HORMONAL: No
FUM: este mes
NÚMERO DE HIJOS: 3
MAMOGRAFÍA DIGITALIZADA BILATERAL CRÁNEO-CAUDAL Y MEDIO LATERAL OBLÍCUAS
No se observan alteraciones cutáneas ni del pezón.
Las mamas están compuestas por sectores dispersos de densidad fibroglandular (ACR tipo b).
En el CII, plano profundo de la mama izquierda y con proyección hacia la periferia, se visualiza una imagen nodular ovalada, isodensa, circunscrita, de 10 mm de diámetro mayor (¿nevus cutáneo?, ¿politelia?).
No se aprecian calcificaciones sospechosas de malignidad.
Se evidencian calcificaciones puntiformes aisladas en ambas mamas.
Imágenes nodulares con caracteres ganglionares en ambas regiones pectoaxilares.
Sin cambios significativos con respecto a mamografías anteriores.
CONCLUSIÓN Y VALORACIÓN:
-  Calcificaciones con caracteres benignos en ambas mamas.
Ecografía mamaria previa informa formación nodular sólida en la mama derecha, la cual no logramos delimitar por este método.
- BI-RADS ® 2 (según la ACR).
RECOMENDACIONES:
- Se sugiere control anual.